Edad: 46 años
Indicación: Primer control mamográfico
Historia familiar: No
Tratamiento hormonal: No
Última menstruación: este mes
Hijos: 3
MAMOGRAFÍA DIGITAL BILATERAL CRÁNEO-CAUDAL Y MEDIO LATERAL OBLÍCUAS
No se observan alteraciones cutáneas ni del pezón.
Las mamas se presentan heterogéneamente densas que podrían ocultar algunos nódulos pequeños (ACR tipo c).
No se logra apreciar asimetrías ni distorsión de la arquitectura parenquimatosa.
No se visualizan calcificaciones sospechosas de malignidad.
Se evidencian calcificaciones puntiformes aisladas en ambas mamas.
Imagen nodular con carácter ganglionar, en la región pectoaxilar izquierda.
No se cuenta con estudios previos para informe comparativo.
IMPRESIÓN DIAGNÓSTICA Y VALORACIÓN:
- Mamas con áreas densas.
- Calcificaciones con caracteres benignos en ambas mamas.
- BI-RADS ® 2 (según la ACR).
RECOMENDACIONES:
- Se sugiere correlación con ecografía mamaria debido al patrón mamográfico.